Edad: 57 años
Indicación: Control
Antecedentes familiares: No
Terapia hormonal: No
Última menstruación: hace 4 años
Número de hijos: 2

MAMOGRAFÍA DIGITAL BILATERAL CRÁNEO-CAUDAL Y MEDIO LATERAL OBLÍCUAS
NO SE OBSERVAN ALTERACIONES CUTÁNEAS NI DEL PEZÓN.
LAS MAMAS ESTÁN COMPUESTAS POR SECTORES DISPERSOS DE DENSIDAD FIBROGLANDULAR (TIPO B).
EN LA REGIÓN RETROAREOLAR, PLANO ANTERIOR DE LA MAMA IZQUIERDA, SE VISUALIZA UN ÁREA DE ASIMETRÍA FOCAL, YA VISUALIZADA EN ESTUDIOS ANTERIORES, LA CUAL PODRÍA CORRESPONDER A UNA SUPERPOSICIÓN ESTROMAL YA QUE LA MISMA NO PRESENTA TRADUCCIÓN ECOGRÁFICA.
NO SE OBSERVAN CALCIFICACIONES SOSPECHOSAS.
SE EVIDENCIAN CALCIFICACIONES VASCULARES INCIPIENTES Y PUNTIFORMES AISLADAS EN AMBAS MAMAS.
IMÁGENES NODULARES CON CARACTERES GANGLIONARES EN AMBAS REGIONES PECTOAXILARES.
SIN CAMBIOS SIGNIFICATIVOS CON RESPECTO A MAMOGRAFÍAS ANTERIORES.
ECOGRAFÍA MAMARIA PREVIA INFORMA ESTUDIO SIN HALLAZGOS DE INTERÉS.
CONCLUSIÓN:
- BI-RADS 2 (Según la ACR).
RECOMENDACIONES:
- SE SUGIERE CONTROL MAMOGRÁFICO ANUAL.